Edad: 50 años
Motivo: Control
Historia familiar: No
Tratamiento hormonal: T4
FUM: el mes pasado
Hijos: 2

MAMOGRAFÍA DIGITAL BILATERAL CRÁNEO-CAUDAL Y MEDIO LATERAL OBLÍCUAS
NO SE OBSERVAN ALTERACIONES CUTÁNEAS NI DEL MAMELÓN.
LAS MAMAS SE PRESENTAN HETEROGÉNEAMENTE DENSAS QUE PODRÍA OCULTAR ALGUNOS NÓDULOS PEQUEÑOS (MAMAS TIPO C).
EN AMBAS MAMAS IMPRESIONAN ALGUNAS IMÁGENES NODULARES OVALADAS, ISODENSAS Y DE MÁRGENES OSCURECIDOS, QUE MIDEN ENTRE 4 Y 8 MM DE DIÁMETRO MAYOR.
EN EL CSE, PLANO POSTERIOR DE LA MAMA DERECHA, SE VISUALIZA UN ÁREA DE ASIMETRÍA FOCAL, LA CUAL PODRÍA CORRESPONDER A UNA SUPERPOSICIÓN ESTROMAL.
NO SE OBSERVAN CALCIFICACIONES SOSPECHOSAS.
SE EVIDENCIAN CALCIFICACIONES PUNTIFORMES AISLADAS EN AMBAS MAMAS.
LAS REGIONES PECTOAXILARES ABARCADAS SE PRESENTAN LIBRES.
SIN CAMBIOS SIGNIFICATIVOS CON RESPECTO A MAMOGRAFÍAS ANTERIORES REALIZADAS EN EL 2020 Y 2021 EN ESTE MISMO SERVICIO.
CONCLUSIÓN:
-   MAMAS CON ÁREAS DENSAS.
-   ÁREA DE ASIMETRÍA FOCAL EN MAMA DERECHA, SIN TRADUCCIÓN ECOGRÁFICA.
-   CALCIFICACIONES CON CARACTERES BENIGNOS EN AMBAS MAMAS.
- IMÁGENES NODULARES EN AMBAS MAMAS, LAS CUALES SEGÚN ECOGRAFÍA MAMARIA REALIZADA EN FECHA 07-01-22 CORRESPONDERÍAN A QUISTES SIMPLES Y UNA DE ELLAS, EN LA MAMA IZQUIERDA, A FORMACIÓN NODULAR SÓLIDA. BI-RADS 3 (Según la ACR).
RECOMENDACIONES:
- SE SUGIERE CONTROL SEMESTRAL.